EDAD: 50 años
MOTIVO DEL ESTUDIO: Control
HISTORIA FAMILIAR: No
TRATAMIENTO HORMONAL: No
FUM: hace 2 años
NÚMERO DE HIJOS: 1

MAMOGRAFÍA DIGITALIZADA BILATERAL CRÁNEO-CAUDAL Y MEDIO LATERAL OBLÍCUAS
No se observan alteraciones cutáneas ni del pezón.
Las mamas se presentan heterogéneamente densas que podrían ocultar algunos nódulos pequeños (ACR tipo c).
No se visualizan calcificaciones sospechosas de malignidad.
Se evidencian calcificaciones puntiformes aisladas en ambas mamas.
Imágenes nodulares visualizados parcialmente, con caracteres ganglionares, en ambas regiones pectoaxilares.
Sin cambios significativos con respecto a mamografías anteriores.
CONCLUSIÓN:
- Mamas con áreas densas.
- Calcificaciones con caracteres benignos en ambas mamas.
- BI-RADS ® 2 (según la ACR).
RECOMENDACIONES:
- Se sugiere correlación con ecografía mamaria debido al patrón mamográfico y control mamográfico anual.